Edad: 48 años
Motivo: Control
Historia familiar: No
Terapia hormonal: No
FUM: este mes
Número de hijos: 1
MAMOGRAFÍA DIGITAL BILATERAL CRÁNEO-CAUDAL Y MEDIO LATERAL OBLÍCUAS
NO SE OBSERVAN ALTERACIONES CUTÁNEAS NI DEL MAMELÓN.
LAS MAMAS SE PRESENTAN HETEROGÉNEAMENTE DENSAS QUE PODRÍA OCULTAR ALGUNOS NÓDULOS PEQUEÑOS (MAMAS TIPO C).
EN AMBAS MAMAS SE VISUALIZAN ALGUNAS IMÁGENES NODULARES OVALADAS, ISODENSAS Y DE MÁRGENES OSCURECIDOS, DOS DE ELLAS, SUPERPUESTAS, IMPRESIONAN SER LAS DE MAYOR TAMAÑO, Y SE UBICAN EN EL CII, PLANO MEDIO DE LA MAMA DERECHA Y MIDEN 11 Y 14 MM DE DIÁMETRO MAYOR.
NO SE OBSERVAN CALCIFICACIONES SOSPECHOSAS.
IMÁGENES NODULARES CON CARACTERES GANGLIONARES EN AMBAS REGIONES PECTOAXILARES.
CONCLUSIÓN:
- MAMAS CON ÁREAS DENSAS.
- IMÁGENES NODULARES DE NATURALEZA A DETERMINAR EN AMBAS MAMAS.
- BI-RADS 0 (Según la ACR). Requerirá de estudio complementario.
RECOMENDACIONES:
- SE SUGIERE ECOGRAFÍA MAMARIA PARA POSTERIOR RECATEGORIZACIÓN.